EDAD: 46 años
INDICACIÓN: Control
HISTORIA FAMILIAR: No
TERAPIA HORMONAL: No
FUM: este mes
NÚMERO DE HIJOS: 2
MAMOGRAFÍA DIGITALIZADA BILATERAL CRÁNEO-CAUDAL Y MEDIO LATERAL OBLÍCUAS
No se observan alteraciones cutáneas ni del pezón.
Las mamas están compuestas por sectores dispersos de densidad fibroglandular (ACR tipo b).
Se evidencian calcificaciones puntiformes aisladas en ambas mamas.
No se visualizan calcificaciones sospechosas de malignidad.
Imágenes nodulares con caracteres ganglionares, en ambas regiones pectoaxilares.
En estudio actual impresiona una ligera disminución de la densidad mamaria, en relación a mamografía anterior.
CONCLUSIÓN Y VALORACIÓN:
- Calcificaciones con caracteres benignos en ambas mamas.
- BI-RADS ® 2 (según la ACR).
RECOMENDACIONES:
- Se sugiere control anual.